Edad: 84 años
Motivo: Control
Antecedentes familiares: No
Tratamiento hormonal: No
FUM: hace 36 años
Número de hijos: 5

MAMOGRAFÍA DIGITALIZADA BILATERAL CRÁNEO-CAUDAL Y MEDIO LATERAL OBLÍCUAS
No se observan alteraciones cutáneas ni del pezón.
Las mamas están compuestas por tejido adiposo casi en su totalidad (ACR tipo a).
En la unión de cuadrantes internos, plano medio de la mama izquierda, se visualiza una imagen nodular ovalada, isodensa, microlobulada, de 10 mm de diámetro mayor (¿nevus?).
Se evidencian calcificaciones vasculares incipientes y puntiformes aisladas en ambas mamas y una redondeada en la mama derecha.
No se visualizan calcificaciones sospechosas de malignidad.
Las regiones pectoaxilares abarcadas se presentan libres.
No se cuenta con estudios previos para informe comparativo.
CONCLUSIÓN:
- Imagen nodular de aspecto benigno en mama izquierda.
- Calcificaciones con caracteres benignos en ambas mamas.
- BI-RADS ® 2 (según la ACR).
RECOMENDACIONES:
- Se sugiere controles según criterio del médico tratante.